Edad: 62 años
Indicación: Cirugía conservadora de mama derecha por Cancer
Antecedentes familiares: Madre
Terapia hormonal: No
Última menstruación: hace 12 años
Hijos: 7

MAMOGRAFÍA DIGITALIZADA BILATERAL CRÁNEO-CAUDAL Y MEDIO LATERAL OBLÍCUAS
Las mamas están compuestas por sectores dispersos de densidad fibroglandular (mamas tipo b).
Mama derecha: Con engrosamiento trabecular y cutáneo difuso, en probable relación a edema. En región pectoaxilar y CII, se observa retracción cutánea y ligera distorsión de la arquitectura parenquimatosa, a correlacionar con antecedente quirúrgico.
No se observan calcificaciones sospechosas.
Se evidencian calcificaciones vasculares incipientes en ambas mamas.
Imágenes nodulares con caracteres ganglionares en ambas regiones pectoaxilares.
CONCLUSIÓN:
- Área de distorsión parenquimatosa en mama derecha, en probable relación a cambios posquirúrgicos.
- Calcificaciones con caracteres benignos en ambas mamas.
- Bi-rads 2 (según la ACR).
RECOMENDACIONES:
- Se sugiere correlación con ecografía mamaria y controles según criterio del médico tratante.